Edad: 60 años
Motivo: Control
Antecedentes familiares: Tía(s)
Tratamiento hormonal: No
FUM: hace 7 años
Hijos: 2

MAMOGRAFÍA DIGITAL BILATERAL CRÁNEO-CAUDAL Y MEDIO LATERAL OBLÍCUAS
NO SE OBSERVAN ALTERACIONES CUTÁNEAS NI DEL MAMELÓN.
LAS MAMAS ESTÁN COMPUESTAS POR SECTORES DISPERSOS DE DENSIDAD FIBROGLANDULAR (MAMAS TIPO B).
SE VISUALIZAN CALCIFICACIONES VASCULARES INCIPIENTES Y PUNTIFORMES DIFUSAS EN AMBAS MAMAS.
IMÁGENES NODULARES CON CARACTERES GANGLIONARES EN AMBAS REGIONES PECTOAXILARES.
CONCLUSIÓN:
- CALCIFICACIONES EN AMBAS MAMAS.
- BI-RADS 2 (Según la ACR).
RECOMENDACIONES:
- SE SUGIERE CORRELACIÓN CON ECOGRAFÍA MAMARIA Y CON ESTUDIOS ANTERIORES Y CONTROL MAMOGRÁFICO ANUAL.